Edad: 60 años
Motivo del estudio: Control
Historia familiar: No
Tratamiento hormonal: No
FUM: hace 5 años
Hijos: 4

MAMOGRAFÍA DIGITAL BILATERAL CRÁNEO-CAUDAL Y MEDIO LATERAL OBLÍCUAS
NO SE OBSERVAN ALTERACIONES CUTÁNEAS NI DEL MAMELÓN.-
LAS MAMAS ESTÁN COMPUESTAS POR SECTORES DISPERSOS DE DENSIDAD FIBROGLANDULAR (MAMAS TIPO B).-
EN EL CSE, PLANO MEDIO DE AMBAS MAMAS, SE VISUALIZAN DOS IMÁGENES NODULARES OVALADAS, ISODENSAS, CIRCUNSCRITAS, LA DEL LADO DERECHO MIDE 6 MM Y LA DEL IZQUIERDO 4 MM DE DIÁMETRO MAYOR, CON CARACTERES DE GANGLIOS LINFÁTICOS INTRAMAMARIOS.-
NO SE OBSERVAN CALCIFICACIONES SOSPECHOSAS.-
SE EVIDENCIAN CALCIFICACIONES PUNTIFORMES AISLADAS EN AMBAS MAMAS.-
IMÁGENES NODULARES CON CARACTERES GAGNLIONARES EN AMBAS REGIONES PECTOAXILARES.-
CONCLUSIÓN:
- IMÁGENES NODULARES CON CARACTERES DE GLI EN AMBAS MAMAS.-
- CALCIFICACIONES CON CARACTERES BENIGNOS EN AMBAS MAMAS.-
- BI-RADS 2 (Según la ACR).-
RECOMENDACIONES:
- SE SUGIERE CORRELACIÓN CON ECOGRAFÍA MAMARIA Y CONTROL ANUAL.